EDAD: 78 años
MOTIVO DEL ESTUDIO: Control
HISTORIA FAMILIAR: No
TERAPIA HORMONAL: No
ÚLTIMA MENSTRUACIÓN: hace 33 años
HIJOS: 2

MAMOGRAFÍA DIGITAL BILATERAL CRÁNEO-CAUDAL Y MEDIO LATERAL OBLÍCUAS
NO SE OBSERVAN ALTERACIONES CUTÁNEAS NI DEL MAMELÓN.
LAS MAMAS ESTÁN COMPUESTAS POR SECTORES DISPERSOS DE DENSIDAD FIBROGLANDULAR (TIPO B).
NO SE OBSERVAN CALCIFICACIONES SOSPECHOSAS.
SE VISUALIZAN CALCIFICACIONES REDONDEADAS AISLADAS EN AMBAS MAMAS.
IMÁGENES NODULARES CON CARACTERES GANGLIONARES EN AMBAS REGIONES PECTOAXILARES.
REGIÓN PECTOAXILAR IZQUIERDA PROMINENTE, A EXPENSAS DE TEJIDO ADIPOSO.
SIN CAMBIOS SIGNIFICATIVOS CON RESPECTO A MAMOGRAFÍA ANTERIOR.
CONCLUSIÓN:
- CALCIFICACIONES CON CARACTERES BENIGNOS EN AMBAS MAMAS.
- BI-RADS 2 (Según la ACR).
RECOMENDACIONES:
- SE SUGIERE CONTROL MAMOGRÁFICO ANUAL.